Edad: 61 años
Indicación: Control
Antecedentes familiares: No
Tratamiento hormonal: No
Última menstruación: hace 10 años
Hijos: 0
MAMOGRAFÍA DIGITAL BILATERAL CRÁNEO-CAUDAL Y MEDIO LATERAL OBLÍCUAS
NO SE OBSERVAN ALTERACIONES CUTÁNEAS NI DEL MAMELÓN.
LAS MAMAS SE PRESENTAN HETEROGÉNEAMENTE DENSAS QUE PODRÍAN OCULTAR ALGUNOS NÓDULOS PEQUEÑOS (MAMAS TIPO C).
NO SE OBSERVAN CALCIFICACIONES SOSPECHOSAS.
SE VISUALIZAN CALCIFICACIONES VASCULARES INCIPIENTES Y PUNTIFORMES AISLADAS EN AMBAS MAMAS.
IMÁGENES NODULARES CON CARACTERES GANGLIONARES EN LA REGIÓN PECTOAXILAR IZQUIERDA.
CONCLUSIÓN:
- MAMAS CON ÁREAS DENSAS.
- CALCIFICACIONES CON CARACTERES BENIGNOS EN AMBAS MAMAS.
- BI-RADS 2 (Según la ACR).
RECOMENDACIONES:
- SE SUGIERE CORRELACIÓN CON ECOGRAFÍA MAMARIA DEBIDO AL PATRÓN MAMOGRÁFICO Y CONTROL MAMOGRÁFICO ANUAL.